EDAD: 76 años
MOTIVO: Control
HISTORIA FAMILIAR: No
TERAPIA HORMONAL: No
FUM: hace 34 años
NÚMERO DE HIJOS: 6
MAMOGRAFÍA DIGITAL BILATERAL CRÁNEO-CAUDAL Y MEDIO LATERAL OBLÍCUAS
LAS MAMAS SE PRESENTAN HETEROGÉNEAMENTE DENSAS QUE PODRÍAN OCULTAR ALGUNOS NÓDULOS PEQUEÑOS (MAMAS TIPO C).
EN AMBAS MAMAS SE VISUALIZAN OPACIDADES NODULARES OVALADAS, ISODENSAS, ALGUNAS CIRCUNSCRITAS Y OTRAS DE MÁRGENES OSCURECIDOS, LAS DE MEJOR DELIMITACIÓN SE UBICAN EN EL CSE, PLANO POSTERIOR, LA DEL LADO DERECHO MIDE 5 MM Y LA DEL IZQUIERDO 6 MM DE DIÁMETRO MAYOR.
NO SE OBSERVAN CALCIFICACIONES SOSPECHOSAS.
SE EVIDENCIAN CALCIFICACIONES VASCULARES, REDONDEADAS Y PUNTIFORMES AISLADAS EN AMBAS MAMAS.
IMÁGENES NODULARES CON CARACTERES GANGLIONARES EN AMBAS REGIONES PECTOAXILARES.
CONCLUSIÓN:
- MAMAS CON ÁREAS DENSAS.
- IMÁGENES NODULARES DE NATURALEZA A DETERMINAR EN AMBAS MAMAS.
- CALCIFICACIONES CON CARACTERES BENIGNOS EN AMBAS MAMAS.
- BI-RADS 0 (Según la ACR). Requerirá de estudio complementario.
RECOMENDACIONES:
- SE SUGIERE ECOGRAFÍA MAMARIA PARA POSTERIOR RECATEGORIZACIÓN.